Edad: 41 años
Indicación: Primer control mamográfico
Antecedentes familiares: No
Tratamiento hormonal: ACO
FUM: este mes
Hijos: 3

MAMOGRAFÍA DIGITAL BILATERAL CRÁNEO-CAUDAL Y MEDIO LATERAL OBLÍCUAS
No se observan alteraciones cutáneas ni del pezón.
Las mamas se presentan heterogéneamente densas que podrían ocultar algunos nódulos pequeños (ACR tipo c).
En el CSE, plano posterior de la mama derecha, impresiona un área de asimetría focal, la cual podría corresponder a una superposición estromal y requerirá de evaluación complementaria.
No se visualizan calcificaciones sospechosas de malignidad.
Imágenes nodulares con caracteres ganglionares en ambas regiones pectoaxilares.
No se cuenta con estudios previos para informe comparativo.
IMPRESIÓN DIAGNÓSTICA Y VALORACIÓN:
- Mamas con áreas densas.
- Área de asimetría focal en la mama derecha.
- BI-RADS ® 0 (según la ACR).
RECOMENDACIONES:
- Se sugiere ecografía mamaria para posterior recategorización.